Edad: 32 años
Motivo del estudio: Cirugía de mama izquierda por nódulo - Control
Antecedentes familiares: No
Terapia hormonal: No
Última menstruación: este mes
Hijos: 2
MAMOGRAFÍA DIGITAL BILATERAL CRÁNEO-CAUDAL Y MEDIO LATERAL OBLÍCUAS
LAS MAMAS SON MUY DENSAS, LO QUE DISMINUYE LA SENSIBILIDAD MAMOGRÁFICA (MAMAS TIPO D).
SE EVIDENCIAN CALCIFICACIONES PUNTIFORMES AISLADAS EN AMBAS MAMAS.
LAS REGIONES PECTOAXILARES ABARCADAS SE PRESENTAN LIBRES.
EN ESTUDIO ACTUAL YA NO DELIMITAMOS IMAGEN NODULAR EN MAMA IZQUIERDA, DESCRITO EN MAMOGRAFÍA ANTERIOR REALIZADA EN FECHA 13-08-20 EN ESTE MISMO SERVICIO (PACIENTE REFIERE CIRUGÍA DE MAMA IZQUIERDA HACE 10 MESES).
CONCLUSIÓN:
- MAMAS DENSAS.
- CALCIFICACIONES CON CARACTERES BENIGNOS EN AMBAS MAMAS.
- BI-RADS 2 (Según la ACR).
RECOMENDACIONES:
- SE SUGIERE CORRELACIÓN CON ECOGRAFÍA MAMARIA DEBIDO AL PATRÓN MAMOGRÁFICO Y AL ANTECEDENTE DE LA PACIENTE Y CONTROLES SEGÚN CRITERIO DEL MÉDICO TRATANTE.